Edad: 62 años
Motivo del estudio: Control
Antecedentes familiares: No
Terapia hormonal: T4
Última menstruación: hace 24 años
Hijos: 3
MAMOGRAFÍA DIGITAL BILATERAL CRÁNEO-CAUDAL Y MEDIO LATERAL OBLÍCUAS
NO SE OBSERVAN ALTERACIONES CUTÁNEAS NI DEL PEZÓN.
LAS MAMAS ESTÁN COMPUESTAS POR SECTORES DISPERSOS DE DENSIDAD FIBROGLANDULAR (MAMAS TIPO B).
EN EL CSE, PLANO POSTERIOR DE LA MAMA DERECHA, SE VISUALIZA UNA IMAGEN NODULAR OVALADA, ISODENSA, CIRCUNSCRITA, DE 5 MM DE DIÁMETRO MAYOR, CON CARACTERES DE GANGLIO LINFÁTICO INTRAMAMARIO.
NO SE OBSERVAN CALCIFICACIONES SOSPECHOSAS.
SE EVIDENCIAN CALCIFICACIONES PUNTIFORMES AISLADAS EN AMBAS MAMAS.
IMÁGENES NODULARES CON CARACTERES GANGLIONARES EN AMBAS REGIONES PECTOAXILARES.
SIN CAMBIOS SIGNIFICATIVOS CON RESPECTO A MAMOGRAFÍA ANTERIOR.
CONCLUSIÓN:
- IMAGEN NODULAR CON CARÁCTER DE GLI EN MAMA DERECHA.
- CALCIFICACIONES CON CARACTERES BENIGNOS EN AMBAS MAMAS.
- BI-RADS 2 (Según la ACR).
RECOMENDACIONES:
- SE SUGIERE CONTROL MAMOGRÁFICO ANUAL.